Edad: 67 años
Motivo: Control
Historia familiar: Tía(s)
Terapia hormonal: No
FUM: hace 25 años
Número de hijos: 0
MAMOGRAFÍA DIGITALIZADA BILATERAL CRÁNEO-CAUDAL Y MEDIO LATERAL OBLÍCUAS
No se observan alteraciones cutáneas. Impresiona pezón umbilicado bilateral.
Las mamas se presentan heterogéneamente densas que podrían ocultar algunos nódulos pequeños (mamas tipo c).
No se observan calcificaciones sospechosas.
Se visualizan calcificaciones vasculares y redondeadas aisladas en ambas mamas y groseras en el CSE de la mama izquierda.
Imágenes nodulares con caracteres ganglionares en la región pectoaxilar izquierda.
Sin cambios significativos con respecto a mamografía anterior.
CONCLUSIÓN:
- Mamas con áreas densas.
- Calcificaciones con caracteres benignos en ambas mamas.
- Bi-rads 2 (según la ACR).
RECOMENDACIONES:
- Se sugiere correlación con ecografía mamaria debido al patrón mamográfico y control mamográfico anual.